EDAD: 40 años
MOTIVO: Primer control mamográfico
ANTECEDENTES FAMILIARES: No
TERAPIA HORMONAL: No
ÚLTIMA MENSTRUACIÓN: el mes pasado
HIJOS: 1

MAMOGRAFÍA DIGITALIZADA BILATERAL CRÁNEO-CAUDAL Y MEDIO LATERAL OBLÍCUAS
NO SE OBSERVAN ALTERACIONES CUTÁNEAS NI DEL PEZÓN.
LAS MAMAS SON MUY DENSAS, LO QUE DISMINUYE LA SENSIBILIDAD MAMOGRÁFICA (MAMAS TIPO D).
EN AMBAS MAMAS IMPRESIONAN MÚLTIPLES IMÁGENES NODULARES OVALADAS, ISODENSAS Y DE MÁRGENES OSCURECIDOS, QUE MIDEN ENTRE 3 Y 8 MM DE DIÁMETRO MAYOR.
NO SE OBSERVAN CALCIFICACIONES SOSPECHOSAS.
SE VISUALIZAN CALCIFICACIONES REDONDEADAS AISLADAS EN AMBAS MAMAS.
IMÁGENES NODULARES CON CARACTERES GANGLIONARES, EN AMBAS REGIONES PECTOAXILARES.
CONCLUSIÓN:
- MAMAS DENSAS.
- OPACIDADES NODULARES DE NATURALEZA A DETERMINAR EN AMBAS MAMAS.
- CALCIFICACIONES CON CARACTERES BENIGOS EN AMBAS MAMAS.
- BI-RADS 0 (Según la ACR). Requerirá de estudio complementario.
RECOMENDACIONES:
- SE SUGIERE ECOGRAFÍA MAMARIA PARA POSTERIOR RECATEGORIZACIÓN.